Edad: 53 años
Indicación: Control
Antecedentes familiares: Prima(s)
Terapia hormonal: No
Última menstruación: hace 11 años
Hijos: 1

MAMOGRAFÍA DIGITALIZADA BILATERAL CRÁNEO-CAUDAL Y MEDIO LATERAL OBLÍCUAS
No se observan alteraciones cutáneas ni del pezón.
Las mamas están compuestas por sectores dispersos de densidad fibroglandular (mamas tipo b).
En el CSE, plano medio de la mama derecha, se visualiza una imagen nodular ovalada, isodensa, circunscrita, de 6 mm de diámetro mayor, con caracteres de ganglio linfático intramamario.
No se observan calcificaciones sospechosas.
Se evidencian calcificaciones redondeadas aisladas en ambas mamas.
Imágenes nodulares con caracteres ganglionares en ambas regiones pectoaxilares.
CONCLUSIÓN:
- Imagen nodular con carácter de GLI en la mama derecha.
- Calcificaciones con caracteres benignos en ambas mamas.
- Bi-rads 2 (según la ACR).
RECOMENDACIONES:
- Se sugiere control mamográfico anual.